Edad: 55 años
Indicación: Control
Historia familiar: No
Terapia hormonal: No
Última menstruación: hace 15 años
Hijos: 2

MAMOGRAFÍA DIGITAL BILATERAL CRÁNEO-CAUDAL Y MEDIO LATERAL OBLÍCUAS
NO SE OBSERVAN ALTERACIONES CUTÁNEAS NI DEL MAMELÓN.
LAS MAMAS SE PRESENTAN HETEROGÉNEAMENTE DENSAS QUE PODRÍAN OCULTAR ALGUNOS NÓDULOS PEQUEÑOS (MAMAS TIPO C).
EN AMBAS MAMAS IMPRESIONAN ALGUNAS OPACIDADES NODULARES OVALADAS, ISODENSAS Y DE MÁRGENES OSCURECIDOS, QUE MIDEN ENTRE 5 Y 8 MM DE DIÁMETRO MAYOR.
NO SE OBSERVAN CALCIFICACIONES SOSPECHOSAS.
SE EVIDENCIAN CALCIFICACIONES AISLADAS CON CARACTERES DE BENIGNIDAD EN AMBAS MAMAS.
EN LA REGIÓN PECTOAXILAR IZQUIERDA, SE VISUALIZA ESTROMA MAMARIO ESCASO, COMPATIBLE CON MAMA SUPERNUMERARIA TIPO IV (CLASIFICACIÓN DE KAJAVA).
IMÁGENES NODULARES CON CARACTERES GANGLIONARES EN LA REGIÓN PECTOAXILAR IZQUIERDA.
EN ESTUDIO ACTUAL IMPRESIONA UNA LIGERA DISMINUCIÓN DE LA DENSIDAD MAMARIA Y LA PRESENCIA DE OPACIDADES NODULARES EN AMBAS MAMAS, NO DELIMITADAS EN MAMOGRAFÍA ANTERIOR DE FECHA 27-10-18.
CONCLUSIÓN:
- MAMAS CON ÁREAS DENSAS.
- OPACIDADES NODULARES DE NATURALEZA A DETERMINAR EN AMBAS MAMAS.
- CALCIFICACIONES CON CARACTERES BENIGNOS EN AMBAS MAMAS.
- IMAGEN SUGERENTE DE MAMA AXILAR IZQUIERDA.
- BI-RADS 0 (Según la ACR). Requerirá de estudio complementario.
RECOMENDACIONES:
- SE SUGIERE ECOGRAFÍA MAMARIA PARA POSTERIOR RECATEGORIZACIÓN.